Edad: 76 años
Indicación: Control
Antecedentes familiares: No
Terapia hormonal: No
Última menstruación: hace 32 años
MAMOGRAFÍA DIGITALIZADA BILATERAL CRÁNEO-CAUDAL Y MEDIO LATERAL OBLÍCUAS
No se observan alteraciones cutáneas ni del pezón.
Las mamas están compuestas por tejido adiposo casi en su totalidad (ACR tipo a).
No se visualizan calcificaciones sospechosas de malignidad.
Se evidencian calcificaciones vasculares en ambas mamas.
Las regiones pectoaxilares abarcadas se presentan libres.
No se cuenta con estudios previos para informe comparativo.
CONCLUSIÓN:
- Calcificaciones con caracteres benignos en ambas mamas.
- BI-RADS ® 2 (según la ACR).
RECOMENDACIONES:
- Se sugiere control mamográfico anual.